Edad: 47 años
Indicación: Nódulo palpable en mama derecha
Antecedentes familiares: Prima(s)
Tratamiento hormonal: No
Última menstruación: el mes pasado
Hijos: 2

MAMOGRAFÍA DIGITALIZADA BILATERAL CRÁNEO-CAUDAL Y MEDIO LATERAL OBLÍCUAS
Las mamas se presentan heterogéneamente densas que podría ocultar algunos nódulos pequeños (ACR tipo c).
En la unión de cuadrantes superiores, y abarcando los planos medio y posterior, llama la atención una masa hiperdensa, irregular y de márgenes indefinidos, la cual impresiona estar formada por un conglomerado de nódulos y requerirá de evaluación ecográfica complementaria.
No se observan calcificaciones sospechosas.
Las regiones pectoaxilares fueron escasamente abarcadas.
CONCLUSIÓN:
- Mamas con áreas densas.
- Masa hiperdensa de etiología a determinar en la mama derecha.
- BI-RADS ® 0 (según la ACR).
RECOMENDACIONES:
- Se sugiere ecografía mamaria para posterior recategorización.